Edad: 40 años
Indicación: Primer control mamográfico
Historia familiar: No
Terapia hormonal: No
Última menstruación: este mes
Hijos: 0
MAMOGRAFÍA DIGITALIZADA BILATERAL CRÁNEO-CAUDAL Y MEDIO LATERAL OBLÍCUAS
No se observan alteraciones cutáneas ni del pezón.
Las mamas se presentan heterogéneamente densas que podría ocultar algunos nódulos pequeños (ACR tipo c).
Se evidencian calcificaciones puntiformes aisladas en ambas mamas.
No se visualizan calcificaciones sospechosas de malignidad.
Imágenes nodulares con caracteres ganglionares en ambas regiones pectoaxilares.
No se cuenta con mamografía previa para informe comparativo.
CONCLUSIÓN Y VALORACIÓN:
- Mamas con áreas densas.
- Calcificaciones con caracteres benignos en ambas mamas.
Ecografía mamaria realizada en la fecha de hoy informa formación quística simple en mama derecha.
- En confrontación mamográfica y ecográfica, corresponde a BI-RADS ® 2 (según la ACR).
RECOMENDACIONES:
- Se sugiere control anual.